Edad: 56 años
Motivo del estudio: Mastectomía derecha por Cancer hace 2 años
Historia familiar: No
Tratamiento hormonal: T4
FUM: hace 6 años
Número de hijos: 5

MAMOGRAFÍA DIGITALIZADA IZQUIERDA CRÁNEO-CAUDAL, MEDIO LATERAL OBLÍCUA Y LATERAL ESTRICTA
No se observan alteraciones cutáneas ni del pezón.
La mama está compuesta por sectores dispersos de densidad fibroglandular (tipo b).
En el CSE, plano posterior, se visualiza una imagen nodular ovalada, isodensa, circunscrita, de 7 mm de diámetro mayor, con caracteres de ganglio linfático intramamario.
No se observan calcificaciones sospechosas.
Se evidencian calcificaciones vasculares incipientes y una redondeada aislada.
Imágenes nodulares con caracteres ganglionares, en la región pectoaxilar.
CONCLUSIÓN:
- Imagen nodular con carácter de GLI.
- Calcificaciones con caracteres benignos.
- Bi-rads 2 (según la ACR).
RECOMENDACIONES:
- Se sugiere control mamográfico anual.